EDAD: 64 años
MOTIVO: Nódulos en ambas mamas
ANTECEDENTES FAMILIARES: Madre
TRATAMIENTO HORMONAL: No
FUM: hace 19 años
HIJOS: 2
MAMOGRAFÍA DIGITAL BILATERAL CRÁNEO-CAUDAL Y MEDIO LATERAL OBLÍCUAS
NO SE OBSERVAN ALTERACIONES CUTÁNEAS NI DEL PEZÓN.
LAS MAMAS SE PRESENTAN HETEROGÉNEAMENTE DENSAS QUE PODRÍA OCULTAR ALGUNOS NÓDULOS PEQUEÑOS (MAMAS TIPO C).
EN AMBAS MAMAS SE VISUALIZAN ALGUNAS IMÁGENES NODULARES OVALADAS, ISODENSAS, CIRCUNSCRITAS, QUE MIDEN ENTRE 5 Y 10 MM DE DIÁMETRO MAYOR.
NO SE OBSERVAN CALCIFICACIONES SOSPECHOSAS.
SE EVIDENCIAN CALCIFICACIONES VASCULARES INCIPIENTES Y REDONDEADAS AISLADAS EN AMBAS MAMAS.
IMÁGENES NODULARES CON CARACTERES GANGLIONARES EN AMBAS REGIONES PECTOAXILARES.
SIN CAMBIOS SIGNIFICATIVOS CON RESPECTO A MAMOGRAFÍA ANTERIOR.
CONCLUSIÓN:
- MAMAS CON ÁREAS DENSAS.
- IMÁGENES NODULARES DE NATURALEZA A DETERMINAR EN AMBAS MAMAS.
- CALCIFICACIONES CON CARACTERES BENIGNOS EN AMBAS MAMAS.
- BI-RADS 0 (Según la ACR). Requerirá de estudio complementario.
RECOMENDACIONES:
- SE SUGIERE ECOGRAFÍA MAMARIA PARA POSTERIOR RECATEGORIZACIÓN.